EDAD: 54 años
MOTIVO: Control
HISTORIA FAMILIAR: No
TRATAMIENTO HORMONAL: No
FUM: hace 9 años
NÚMERO DE HIJOS: 2
MAMOGRAFÍA DIGITALIZADA BILATERAL CRÁNEO-CAUDAL Y MEDIO LATERAL OBLÍCUAS
No se observan alteraciones cutáneas ni del pezón.
Las mamas están compuestas por sectores dispersos de densidad fibroglandular (ACR tipo b).
En ambas incidencias MLO, región superior, plano posterior, se visualizan dos imágenes nodulares ovaladas, isodensas, circunscritas, la del lado derecho mide 4 mm y la del izquierdo 5 mm de diámetro mayor, con caracteres de ganglios linfáticos intramamarios.
Se evidencian calcificaciones vasculares incipientes en ambas mamas.
No se observan calcificaciones sospechosas de malignidad.
Imágenes nodulares con caracteres ganglionares en ambas regiones pectoaxilares.
En estudio actual impresiona una ligera disminución de la densidad mamaria, en comparación con mamografía anterior.
CONCLUSIÓN Y VALORACIÓN:
- Imágenes nodulares con caracteres de GLI en ambas mamas.
- Calcificaciones con caracteres benignos en ambas mamas.
- BI-RADS ® 2 (según la ACR).
RECOMENDACIONES:
- Se sugiere control anual.